Edad: 40 años
Motivo: Control
Antecedentes familiares: No
Tratamiento hormonal: No
FUM: este mes
Hijos: 2
MAMOGRAFÍA DIGITAL BILATERAL CRÁNEO-CAUDAL Y MEDIO LATERAL OBLÍCUAS
NO SE OBSERVAN ALTERACIONES CUTÁNEAS NI DEL MAMELÓN.
LAS MAMAS SE PRESENTAN HETEROGÉNEAMENTE DENSAS QUE PODRÍA OCULTAR ALGUNOS NÓDULOS PEQUEÑOS (MAMAS TIPO C).
EN LA INCIDENCIA MLO, REGIÓN SUPERIOR, PLANO POSTERIOR DE LA MAMA IZQUIERDA, SE VISUALIZA UNA IMAGEN NODULAR OVALADA, ISODENSA, CIRCUNSCRITA, DE 7 MM DE DIÁMETRO MAYOR, CON CARACTERES DE GANGLIO LINFÁTICO INTRAMAMARIO.
NO SE OBSERVAN CALCIFICACIONES SOSPECHOSAS.
SE EVIDENCIAN CALCIFICACIONES PUNTIFORMES AISLADAS EN AMBAS MAMAS.
EN LA REGIÓN PECTOAXILAR IZQUIERDA IMPRESIONA ESTROMA MAMARIO ESCASO, COMPATIBLE CON MAMA SUPERNUMERARIA TIPO IV (CLASIFICACIÓN DE KAJAVA).
IMÁGENES NODULARES CON CARACTERES GANGLIONARES EN AMBAS REGIONES PECTOAXILARES.
CONCLUSIÓN:
- MAMAS CON ÁREAS DENSAS.
- IMAGEN NODULAR CON CARACTERES DE GLI EN MAMA IZQUIERDA.
- CALCIFICACIONES CON CARACTERES BENIGNOS EN AMBAS MAMAS.
- IMAGEN SUGERENTE DE MAMA AXILAR IZQUIERDA.
- BI-RADS 2 (Según la ACR).
RECOMENDACIONES:
- SE SUGIERE CORRELACIÓN CON ECOGRAFÍA MAMARIA DEBIDO AL PATRÓN MAMOGRÁFICO.